EDAD: 78 años
MOTIVO: Control
HISTORIA FAMILIAR: No
TRATAMIENTO HORMONAL: No
FUM: hace 33 años
HIJOS: 8

MAMOGRAFÍA DIGITAL BILATERAL CRÁNEO-CAUDAL Y MEDIO LATERAL OBLÍCUAS
NO SE OBSERVAN ALTERACIONES CUTÁNEAS.
LAS MAMAS ESTÁN COMPUESTAS POR TEJIDO ADIPOSO CASI EN SU TOTALIDAD (MAMAS TIPO A).
NO SE OBSERVAN CALCIFICACIONES SOSPECHOSAS.
SE EVIDENCIAN CALCIFICACIONES VASCULARES Y LINEALES GRUESAS EN AMBAS MAMAS.
IMÁGENES NODULARES CON CARACTERES GANGLIONARES EN LA REGIÓN PECTOAXILAR IZQUIERDA.
SIN CAMBIOS SIGNIFICATIVOS CON RESPECTO A MAMOGRAFÍA ANTERIOR DE FECHA 20-10-18.
CONCLUSIÓN:
- CALCIFICACIONES CON CARACTERES BENIGNOS EN AMBAS MAMAS.
- BI-RADS 2 (Según la ACR).
RECOMENDACIONES:
- SE SUGIERE CONTROL ANUAL.